EDAD: 76 años
INDICACIÓN: Control
ANTECEDENTES FAMILIARES: Hermana(s)
TERAPIA HORMONAL: T4
ÚLTIMA MENSTRUACIÓN: hace 30 años
NÚMERO DE HIJOS: 6
MAMOGRAFÍA DIGITALIZADA BILATERAL CRÁNEO-CAUDAL Y MEDIO LATERAL OBLÍCUAS
No se observan alteraciones cutáneas ni del pezón.
Las mamas están compuestas por sectores dispersos de densidad fibroglandular (ACR tipo b).
No se visualizan calcificaciones sospechosas.
Se evidencian calcificaciones vasculares incipientes y puntiformes aisladas en ambas mamas.
Imágenes nodulares con caracteres ganglionares en la región pectoaxilar derecha.
Sin cambios significativos con respecto a mamografía anterior.
CONCLUSIÓN:
- Calcificaciones con caracteres benignos en ambas mamas.
- BI-RADS ® 2 (según la ACR).
RECOMENDACIONES:
- Se sugiere control anual.